Edad: 47 años
Motivo del estudio: Control
Historia familiar: No
Terapia hormonal: No
FUM: este mes
Hijos: 3
MAMOGRAFÍA DIGITALIZADA BILATERAL CRÁNEO-CAUDAL Y MEDIO LATERAL OBLÍCUAS
No se observan alteraciones cutáneas ni del pezón.
Las mamas se presentan heterogéneamente densas que podría ocultar algunos nódulos pequeños (ACR tipo c).
Se evidencian calcificaciones cutáneas difusas en ambas mamas.
No se visualizan calcificaciones sospechosas de malignidad.
Las regiones pectoaxilares abarcadas se presentan libres.
CONCLUSIÓN Y VALORACIÓN:
- Mamas con áreas densas.
- Calcificaciones con caracteres benignas en ambas mamas.
- BI-RADS ® 2 (según la ACR).
RECOMENDACIONES:
- Se sugiere correlación con ecografía mamaria debido al patrón mamográfico.